Edad: 50 años
Motivo del estudio: Control
Historia familiar: No
Terapia hormonal: ACO
Última menstruación: el mes pasado

MAMOGRAFÍA DIGITALIZADA BILATERAL CRÁNEO-CAUDAL Y MEDIO LATERAL OBLÍCUAS
No se observan alteraciones cutáneas ni del pezón.
Las mamas se presentan heterogéneamente densas que podría ocultar algunos nódulos pequeños (mamas tipo c).
No se observan calcificaciones sospechosas.
Se visualizan calcificaciones puntiformes aisladas en ambas mamas.
En ambas regiones pectoaxilares impresiona estroma mamario escaso, compatible con mama supernumeraria Tipo IV (clasificación de Kajava).
Imágenes nodulares con caracteres ganglionares en ambas regiones pectoaxilares.
CONCLUSIÓN:
- Mamas con áreas densas.
- Calcificaciones con caracteres benignos en ambas mamas.
- Imagen sugerente de mama axilar bilateral.
- Bi-rads 2 (según la ACR).
RECOMENDACIONES:
- Se sugiere correlación con ecografía mamaria debido al patrón mamográfico y control mamográfico anual.